Edad: 57 años
Motivo del estudio: Control
Historia familiar: No
Terapia hormonal: No
Número de hijos: 4

MAMOGRAFÍA DIGITALIZADA BILATERAL CRÁNEO-CAUDAL Y MEDIO LATERAL OBLÍCUAS
No se observan alteraciones cutáneas ni del pezón.
Las mamas están compuestas por sectores dispersos de densidad fibroglandular (mamas tipo b).
En el CSE, plano medio de la mama derecha, se visualiza una pequeña imagen nodular, la cual, según la ectoscopía, correspondería a nevus cutáneo.
No se observan calcificaciones sospechosas.
Se evidencian calcificaciones puntiformes aisladas en ambas mamas.
Imágenes nodulares con caracteres ganglionares en ambas regiones pectoaxilares.
En estudio actual impresiona una disminución de la densidad mamaria, en comparación con mamografía anterior.
CONCLUSIÓN:
- Calcificaciones con caracteres benignos en ambas mamas.
- Bi-rads 2 (según la ACR).
RECOMENDACIONES:
- Se sugiere correlación con ecografía mamaria y control mamográfico anual.